Edad: 58 años
Motivo: Control
Historia familiar: No
Tratamiento hormonal: No
Última menstruación: hace 18 años
Hijos: 4
MAMOGRAFÍA DIGITALIZADA BILATERAL CRÁNEO-CAUDAL Y MEDIO LATERAL OBLÍCUAS
No se observan alteraciones cutáneas ni del pezón.
Las mamas están compuestas por tejido adiposo casi en su totalidad (ACR tipo a).
No se logra apreciar nódulos, asimetrías ni distorsión de la arquitectura parenquimatosa.
Se evidencian calcificaciones vasculares en ambas mamas.
No se visualizan calcificaciones sospechosas de malignidad.
Las regiones pectoaxilares abarcadas se presentan libres.
Sin cambios significativos con respecto a mamografía anterior.
IMPRESIÓN DIAGNÓSTICA Y VALORACIÓN:
- Calcificaciones con caracteres benignos en ambas mamas.
- BI-RADS ® 2 (según la ACR).
RECOMENDACIONES:
- Se sugiere control mamográfico anual.